EDAD: 39 años
MOTIVO: Primer control mamográfico
HISTORIA FAMILIAR: No
TERAPIA HORMONAL: No
FUM: este mes
HIJOS: 3
MAMOGRAFÍA DIGITAL BILATERAL CRÁNEO-CAUDAL Y MEDIO LATERAL OBLÍCUAS
NO SE OBSERVAN ALTERACIONES CUTÁNEAS NI DEL MAMELÓN.
LAS MAMAS SON MUY DENSAS, LO QUE DISMINUYE LA SENSIBILIDAD MAMOGRÁFICA (MAMAS TIPO D).
EN LA UNIÓN DE CUADRANTES SUPERIORES, PLANO POSTERIOR DE LA MAMA DERECHA, IMPRESIONA UNA IMAGEN NODULAR OVALADA, ISODENSA Y DE MÁRGENES OSCURECIDOS, DE 13 MM DE DIÁMETRO, LA CUAL REQUERIRÁ DE EVALUACIÓN ECOGRÁFICA COMPLEMENTARIA.
NO SE OBSERVAN CALCIFICACIONES SOSPECHOSAS.
SE EVIDENCIAN CALCIFICACIONES PUNTIFORMES AISLADAS EN AMBAS MAMAS.
LAS REGIONES PECTOAXILARES ABARCADAS SE PRESENTAN LIBRES.
CONCLUSIÓN:
- MAMAS DENSAS.
- IMAGEN NODULAR EN MAMA DERECHA, LA CUAL SEGÚN ECOGRAFÍA MAMARIA DE FECHA 30-12-20 CORRESPONDERÍA A NÓDULO SÓLIDO PALPABLE. BI-RADS 4 (Según la ACR).
RECOMENDACIONES:
- SE SUGIERE CARACTERIZACIÓN HISTOLÓGICA.